Edad: 52 años
Motivo del estudio: Control
Historia familiar: No
Tratamiento hormonal: T4
FUM: hace 17 años
Hijos: 3

MAMOGRAFÍA DIGITALIZADA BILATERAL CRÁNEO-CAUDAL Y MEDIO LATERAL OBLÍCUAS
No se observan alteraciones cutáneas ni del pezón.
Las mamas están compuestas por sectores dispersos de densidad fibroglandular (ACR tipo b).
No se logra apreciar nódulos, asimetrías ni distorsión de la arquitectura parenquimatosa.
No se visualizan calcificaciones sospechosas de malignidad.
Imágenes nodulares con caracteres ganglionares en ambas regiones pectoaxilares.
No se cuenta con estudios anteriores para informe comparativo.
CONCLUSIÓN Y VALORACIÓN:
- Mamografía dentro de los parámetros normales para la edad de la paciente.
- BI-RADS ® 1 (según la ACR).
RECOMENDACIONES:
- Se sugiere control mamográfico anual.